Edad: 82 años
Indicación: Control
Antecedentes familiares: No
Tratamiento hormonal: No
Última menstruación: hace 29 años
Hijos: 8
MAMOGRAFÍA DIGITAL BILATERAL CRÁNEO-CAUDAL Y MEDIO LATERAL OBLÍCUAS
NO SE OBSERVAN ALTERACIONES CUTÁNEAS.
LAS MAMAS ESTÁN COMPUESTAS POR SECTORES DISPERSOS DE DENSIDAD FIBROGLANDULAR (MAMAS TIPO B).
NO SE OBSERVAN CALCIFICACIONES SOSPECHOSAS.
SE VISUALIZAN CALCIFICACIONES VASCULARES, REDONDEADAS Y PUNTIFORMES AISLADAS EN AMBAS MAMAS.
IMÁGENES NODULARES CON CARACTERES GANGLIONARES DE ASPECTO HABITUAL, EN AMBAS REGIONES PECTOAXILARES.
CONCLUSIÓN:
- CALCIFICACIONES CON CARACTERES BENIGNOS EN AMBAS MAMAS.
- BI-RADS 2 (Según la ACR).
RECOMENDACIONES:
- SE SUGIERE CONTROLES SEGÚN CRITERIO DEL MÉDICO TRATANTE.